EDAD: 49 años
INDICACIÓN: Control
ANTECEDENTES FAMILIARES: No
TRATAMIENTO HORMONAL: No
FUM: hace 4 años
HIJOS: 3

MAMOGRAFÍA DIGITALIZADA BILATERAL CRÁNEO-CAUDAL Y MEDIO LATERAL OBLÍCUAS
NO SE OBSERVAN ALTERACIONES CUTÁNEAS NI DEL PEZÓN.
LAS MAMAS ESTÁN COMPUESTAS POR TEJIDO ADIPOSO CASI EN SU TOTALIDAD, OBSERVÁNDOSE RESTOS DE TEJIDO GLANDULAR EN AMBAS REGIONES RETROAREOLARES (MAMAS TIPO A).
EN LA REGIÓN RETROREOLAR DE LA MAMA DERECHA, SE VISUALIZA UN ÁREA DE ASIMETRÍA FOCAL, LA CUAL PODRÍA CORRESPONDER A UNA SUPERPOSICIÓN ESTROMAL, Y LA CUAL REQUERIRÁ DE EVALUACIÓN COMPLEMENTARIA.
NO SE OBSERVAN CALCIFICACIONES SOSPECHOSAS.
IMÁGENES NODULARES CON CARACTERES GANGLIONARES EN AMBAS REGIONES PECTOAXILARES.
CONCLUSIÓN:
- ÁREA DE ASIMETRÍA FOCAL EN MAMA DERECHA.
- BI-RADS 0 (Según la ACR). Requerirá de estudio complementario.
RECOMENDACIONES:
- SE SUGIERE CORRELACIÓN CON ECOGRAFÍA MAMARIA PARA POSTERIOR RECATEGORIZACIÓN.